Edad: 66 años
Indicación: Control
Historia familiar: Sobrina
Terapia hormonal: No
FUM: hace 13 años
Número de hijos: 3
MAMOGRAFÍA DIGITALIZADA BILATERAL CRÁNEO-CAUDAL Y MEDIO LATERAL OBLÍCUAS
No se observan alteraciones cutáneas ni del pezón.
Las mamas están compuestas por sectores dispersos de densidad fibroglandular (ACR tipo b).
Se evidencian calcificaciones vasculares incipientes en ambas mamas.
No se visualizan calcificaciones sospechosas de malignidad.
Imagen nodular con carácter ganglionar en la región pectoaxilar derecha.
En estudio actual no logramos delimitar imágenes nodulares en ambas mamas, descritos en mamografía anterior.
IMPRESIÓN DIAGNÓSTICA Y VALORACIÓN:
- Calcificaciones con caracteres benignos en ambas mamas.
Ecografía mamaria con la que contamos informa ectasia ductal única en mama derecha.
- BI-RADS ® 2 (según la ACR).
RECOMENDACIONES:
- Se sugiere correlación con ecografía mamaria actualizada y control mamográfico anual.